Edad: 35 años
Indicación: Control
Antecedentes familiares: Madre
Terapia hormonal: Antic
Última menstruación: el mes pasado
Hijos: 1
MAMOGRAFÍA DIGITAL BILATERAL CRÁNEO-CAUDAL Y MEDIO LATERAL OBLÍCUAS
NO SE OBSERVAN ALTERACIONES CUTÁNEAS NI DEL MAMELÓN.
LAS MAMAS SE PRESENTAN HETEROGÉNEAMENTE DENSAS QUE PODRÍAN OCULTAR ALGUNOS NÓDULOS PEQUEÑOS (MAMAS TIPO C).
EN LA INCIDENCIA MLO DE LA MAMA DERECHA, IMPRESIONA UN ÁREA DE ASIMETRÍA, LA CUAL PODRÍA CORRESPONER A UNA SUPERPOSICIÓN ESTROMAL Y REQUERIRÁ DE EVALUACIÓN COMPLEMENTARIA.
NO SE OBSERVAN CALCIFICACIONES SOSPECHOSAS.
LAS REGIONES PECTOAXILARES ABARCADAS SE PRESENTAN LIBRES.
EN ESTUDIO ACTUAL OBSERVAMOS UN ÁREA DE ASIMETRÍA EN MAMA DERECHA, NO DELIMITADA EN MAMOGRAFÍA ANTERIOR DE FECHA 12-09-19.
CONCLUSIÓN:
- MAMAS CON ÁREAS DENSAS.
- ÁREA DE ASIMETRÍA EN MAMA DERECHA.
- BI-RADS 0 (Según la ACR). Requerirá de estudio complementario.
RECOMENDACIONES:
- SE SUGIERE ECOGRAFÍA MAMARIA PARA POSTERIOR RECATEGORIZACIÓN.